Edad: 34 años
Motivo: Reducción mamaria bilateral – Primer control mamográfico
Antecedentes familiares: No
Tratamiento hormonal: No
Número de hijos: 1
MAMOGRAFÍA DIGITAL BILATERAL CRÁNEO-CAUDAL Y MEDIO LATERAL OBLÍCUAS
LAS MAMAS SE PRESENTAN HETEROGÉNEAMENTE DENSAS QUE PODRÍAN OCULTAR ALGUNOS NÓDULOS PEQUEÑOS (MAMAS TIPO C).
SE VISUALIZA RETRACCIÓN CUTÁNEA PERIAREOLAR BILATERAL Y ÁREAS DE DISTORSIÓN DE LA ARQUITECTURA PARENQUIMATOSA EN AMBAS MAMAS, A CORRELACIONAR CON ANTECEDENTE QUIRÚRGICO.
NO SE OBSERVAN CALCIFICACIONES SOSPECHOSAS.
SE VISUALIZAN CALCIFICACIONES REDONDEADAS AISLADAS EN AMBAS MAMAS.
IMÁGENES NODULARES CON CARACTERES GANGLIONARES EN AMBAS REGIONES PECTOAXILARES.
CONCLUSIÓN:
-   MAMAS CON ÁREAS DENSAS.
- ÁREAS DE DISTORSIÓN PARENQUIMATOSA EM AMBAS MAMAS, EN PROBABLE RELACIÓN A CAMBIOS POSQUIRÚRGICOS.
-   CALCIFICACIONES CON CARACTERES BENIGNOS EN AMBAS MAMAS.
- BI-RADS 2 (Según la ACR).
RECOMENDACIONES:
- SE SUGIERE CORRELACIÓN CON ECOGRAFÍA MAMARIA DEBIDO AL PATRÓN MAMOGRÁFICO Y CONTROLES SEGÚN CRITERIO DEL MÉDICO TRATANTE.